Edad: 44 años
Indicación: Control
Historia familiar: No
Terapia hormonal: No
Número de hijos: 3
MAMOGRAFÍA DIGITAL BILATERAL CRÁNEO-CAUDAL Y MEDIO LATERAL OBLÍCUAS
NO SE OBSERVAN ALTERACIONES CUTÁNEAS NI DEL MAMELÓN.
LAS MAMAS SE PRESENTAN HETEROGÉNEAMENTE DENSAS QUE PODRÍA OCULTAR ALGUNOS NÓDULOS PEQUEÑOS (MAMAS TIPO C).
NO SE OBSERVAN CALCIFICACIONES SOSPECHOSAS.
SE EVIDENCIAN CALCIFICACIONES PUNTIFORMES AISLADAS EN AMBAS MAMAS.
IMÁGENES NODULARES CON CARACTERES GANGLIONARES EN AMBAS REGIONES PECTOAXILARES, ALGUNOS PARCIALMENTE VISUALIZADOS.
ECOGRAFÍA MAMARIA REALIZADA EN FECHA 13-08-18 INFORMA MAMAS SIN ALTERACIONES PATOLÓGICAS Y ADENOMEGALIAS DEL LADO DERECHO.
CONCLUSIÓN:
- MAMAS CON ÁREAS DENSAS.
- CALCIFICACIONES CON CARACTERES BENIGNOS EN AMBAS MAMAS.
- BI-RADS 2 (Según la ACR).
RECOMENDACIONES:
- SE SUGIERE CORRELACIÓN CON ECOGRAFÍA MAMARIA ACTUALIZADA DEBIDO AL PATRÓN MAMOGRÁFICO.